Edad: 59 años
Motivo: Control
Antecedentes familiares: No
Terapia hormonal: No
Última menstruación: hace 10 años
Número de hijos: 2
MAMOGRAFÍA DIGITALIZADA BILATERAL CRÁNEO-CAUDAL Y MEDIO LATERAL OBLÍCUAS
No se observan alteraciones cutáneas ni del pezón.
Las mamas están compuestas por sectores dispersos de densidad fibroglandular (ACR tipo b).
En la unión de cuadrantes, plano medio de la mama izquierda, se observa una pequeña opacidad nodular redondeada, isodensa, circunscrita, de 5 mm de diámetro, con caracteres de ganglio linfático intramamario.
Se evidencian calcificaciones puntiformes aisladas en ambas mamas.
No se visualizan calcificaciones sospechosas de malignidad.
Imágenes nodulares con caracteres ganglionares en ambas regiones pectoaxilares.
No se cuenta con estudios previos para informe comparativo.
IMPRESIÓN DIAGNÓSTICA Y VALORACIÓN:
- Imagen nodular con carácter de GLI en la mama izquierda.
- Calcificaciones con caracteres veninos en ambas mamas.
- BI-RADS ® 2 (según la ACR).
RECOMENDACIONES:
- Se sugiere correlación con ecografía mamaria y control mamográfico anual.